Edad: 61 años
Motivo del estudio: Control
Antecedentes familiares: No
Tratamiento hormonal: No
FUM: hace 9 años
Hijos: 3
MAMOGRAFÍA DIGITAL BILATERAL CRÁNEO-CAUDAL Y MEDIO LATERAL OBLÍCUAS
NO SE OBSERVAN ALTERACIONES CUTÁNEAS NI DEL MAMELÓN.
LAS MAMAS ESTÁN COMPUESTAS POR SECTORES DISPERSOS DE DENSIDAD FIBROGLANDULAR (TIPO B).
EN LA UNIÓN DE CUADRANTES, PLANO MEDIO DE LA MAMA DERECHA, SE VISUALIZA UNA IMAGEN NODULAR OVALADA, ISODENSA, CIRCUNSCRITA, DE 10 MM DE DIÁMETRO MAYOR, ASOCIADA A CALCIFICACIONES GROSERAS, EN “PALOMITAS DE MAÍZ”. OTRA IMAGEN DE SIMILARES CARACTERÍSTICAS SE OBSERVA EN LA UNIÓN DE CUADRANTES SUPERIORES, PLANO MEDIO DE LA MAMA IZQUIERDA, Y MIDE 8 MM DE DIÁMETRO MAYOR, AMBAS CON CARACTERES DE FIBROADENOMAS INVOLUTIVOS CALCIFICADOS.
NO SE OBSERVAN CALCIFICACIONES SOSPECHOSAS.
SE EVICENCIAN CALCIFICACIONES PUNTIFORMES AISLADAS EN AMBAS MAMAS Y UNA ANULAR EN LA MAMA IZQUIERDA.
EN LA REGIÓN PECTOAXILAR DERECHA, IMPRESIONA ESTROMA MAMARIO ESCASO, COMPATIBLE CON MAMA SUPERNUMERARIA TIPO IV (CLASIFICACIÓN DE KAJAVA).
IMÁGENES NODULARES CON CARACTERES GANGLIONARES EN AMBAS REGIONES PECTOAXILARES.
CONCLUSIÓN:
- IMÁGENES NODULARES COMPATIBLES CON FIBROADENOMAS CALCIFICADOS EN AMBAS MAMAS.
- CALCIFICACIONES CON CARACTERES BENIGNOS EN AMBAS MAMAS.
- IMAGEN SUGERENTE DE MAMA AXILAR DERECHA.
- BI-RADS 2 (Según la ACR).
RECOMENDACIONES:
- SE SUGIERE CORRELACIÓN CON ECOGRAFÍA MAMARIA Y CONTROL MAMOGRÁFICO ANUAL.